EDAD: 40 años
MOTIVO: Mamas con prótesis
HISTORIA FAMILIAR: No
TRATAMIENTO HORMONAL: No
ÚLTIMA MENSTRUACIÓN: este mes
HIJOS: 1

MAMOGRAFÍA DIGITALIZADA BILATERAL CRÁNEO-CAUDAL Y MEDIO LATERAL OBLÍCUAS Y TÉCNICA DE EKLUND EN INCIDENCIA CC
Mamas con prótesis de ubicación retroglandular.
Las mamas son densas, lo que disminuye la sensibilidad mamográfica (tipo d).
Los implantes se presentan íntegros, sin deformaciones ni desplazamientos
No se evidencian calcificaciones sospechosas.
Se visualizan calcificaciones puntiformes aisladas en ambas mamas.
Imágenes nodulares con caracteres ganglionares en la región pectoaxilar izquierda.
En estudio actual las mamas poseen prótesis, no evidenciadas en mamografía anterior.
CONCLUSIÓN:
-   Mamas con prótesis.
-   Mamas densas.
-   Calcificaciones con caracteres benignos en ambas mamas.
-   Bi-rads 2 (según la ACR).
RECOMENDACIONES:
- Sugerimos correlación con ecografía mamaria y controles según criterio del médico tratante.